EDAD: 48 años
MOTIVO DEL ESTUDIO: Control
ANTECEDENTES FAMILIARES: No
TRATAMIENTO HORMONAL: No
FUM: este mes
HIJOS: 4
MAMOGRAFÍA DIGITALIZADA BILATERAL CRÁNEO-CAUDAL Y MEDIO LATERAL OBLÍCUAS
No se observan alteraciones cutáneas ni del pezón.
Las mamas se presentan heterogéneamente densas que podría ocultar algunos nódulos pequeños (ACR tipo c).
Se evidencian calcificaciones vasculares incipientes en ambas mamas y una redondeada en la mama derecha.
No se visualizan calcificaciones sospechosas de malignidad.
Imagen nodular visualizado parcialmente, con carácter ganglionar, en la región pectoaxilar derecha.
No se cuenta con estudios previos para informe comparativo.
IMPRESIÓN DIAGNOSTICA Y VALORACIÓN:
- Mamas con áreas densas.
- Calcificaciones con caracteres benignos en ambas mamas.
- BI-RADS ® 2 (según la ACR).
RECOMENDACIONES:
- Se sugiere correlación con ecografía mamaria debido al patrón mamográfico.